Edad: 47 años
Indicación: Control
Historia familiar: Abuela(s)
Tratamiento hormonal: No
Última menstruación: hace 5 años
Hijos: 2
MAMOGRAFÍA DIGITAL BILATERAL CRÁNEO-CAUDAL Y MEDIO LATERAL OBLÍCUAS
NO SE OBSERVAN ALTERACIONES CUTÁNEAS NI DEL MAMELÓN.-
ESTROMA MAMARIO HETEROGÉNEAMENTE DENSO QUE PODRÍA OCULTAR ALGUNOS NÓDULOS PEQUEÑOS (MAMAS TIPO C).-
NO SE OBSERVAN  CALCIFICACIONES SOSPECHOSAS.-
SE EVIDENCIAN CALCIFICACIONES PUNTIFORMES AISLADAS EN AMBAS MAMAS.-
IMÁGENES NODULARES CON CARACTERES GANGLIONARES EN LA REGIÓN PECTOAXILAR DERECHA.-
CONCLUSIÓN:
- MAMAS CON ÁREAS DENSAS.-
- CALCIFICACIONES CON CARACTERES BENIGNOS EN AMBAS MAMAS.-
- BI-RADS 2 (Según la ACR).-
RECOMENDACIONES:
- SE SUGIERE CORRELACIÓN CON ECOGRAFÍA MAMARIA DEBIDO AL PATRÓN MAMOGRÁFICO.-